Edad: 50 años
Motivo del estudio: Control
Historia familiar: No
Terapia hormonal: No
Última menstruación: el mes pasado
Hijos: 4
MAMOGRAFÍA DIGITALIZADA BILATERAL CRÁNEO-CAUDAL Y MEDIO LATERAL OBLÍCUAS
No se observan alteraciones cutáneas ni del pezón.
Las mamas se presentan heterogéneamente densas que podría ocultar algunos nódulos pequeños (ACR tipo c).
En el CII, plano medio de la mama derecha, se observa una pequeña opacidad nodular ovalada, isodensa y de margen oscurecido, de 4 mm de diámetro mayor.
Se evidencian calcificaciones puntiformes aisladas en ambas mamas.
No se visualizan calcificaciones sospechosas de malignidad.
Imágenes nodulares con caracteres ganglionares, en ambas regiones pectoaxilares.
No se cuenta con estudios previos para informe comparativo.
IMPRESIÓN DIAGNÓSTICA Y VALORACIÓN:
- Mamas con áreas densas.
- Pequeña opacidad nodular, de naturaleza a determinar, en la mama derecha.
- Calcificaciones con caracteres benignos en ambas mamas.
- BI-RADS ® 0 (según la ACR). Requerirá de estudio complementario.
RECOMENDACIONES:
- Se sugiere correlación con ecografía mamaria para posterior recategorización.